Edad: 54 años
Motivo: Control
Historia familiar: No
Terapia hormonal: T4
Última menstruación: hace 9 años
Hijos: 2
MAMOGRAFÍA DIGITALIZADA BILATERAL CRÁNEO-CAUDAL Y MEDIO LATERAL OBLÍCUAS
No se observan alteraciones cutáneas ni del pezón.
Las mamas se presentan heterogéneamente densas que podría ocultar algunos nódulos pequeños, observándose mayor confluencia estromal en ambos cuadrantes superoexternos (ACR tipo c).
No se visualizan calcificaciones sospechosas de malignidad.
Se evidencian calcificaciones redondeadas difusas en ambas mamas.
Imágenes nodulares con caracteres ganglionares en ambas regiones pectoaxilares.
Sin cambios significativos con respecto a mamografía anterior.
CONCLUSIÓN Y VALORACIÓN:
- Mamas con áreas densas.
- Calcificaciones con caracteres benignos en ambas mamas.
- BI-RADS ® 2 (según la ACR).
RECOMENDACIONES:
- Se sugiere correlación con ecografía mamaria debido al patrón mamográfico.